Edad: 64 años
Indicación: Control
Antecedentes familiares: No
Tratamiento hormonal: No
FUM: hace 12 años
Número de hijos: 4
MAMOGRAFÍA DIGITALIZADA BILATERAL CRÁNEO-CAUDAL Y MEDIO LATERAL OBLÍCUAS
No se observan alteraciones cutáneas ni del pezón.
Las mamas están compuestas por sectores dispersos de densidad fibroglandular (ACR tipo b).
Se evidencian calcificaciones vasculares incipientes y puntiformes aisladas en ambas mamas.
No se visualizan calcificaciones sospechosas de malignidad.
En ambas regiones pectoaxilares impresiona estroma mamario escaso, compatible con mama supernumeraria Tipo IV (clasificación de Kajava).
Las regiones pectoaxilares abarcadas se presentan libres.
No se cuenta con estudios previos para informe comparativo.
CONCLUSIÓN Y VALORACIÓN:
- Calcificaciones con caracteres benignos en ambas mamas.
- Imagen sugerente de mama axilar bilateral.
- BI-RADS ® 2 (según la ACR).
RECOMENDACIONES:
- Se sugiere correlación con ecografía mamaria y control mamográfico anual.